EDAD: 53 años
INDICACIÓN: Primer control mamográfico
ANTECEDENTES FAMILIARES: No
TERAPIA HORMONAL: No
FUM: hace 3 años
HIJOS: 4

MAMOGRAFÍA DIGITALIZADA BILATERAL CRÁNEO-CAUDAL Y MEDIO LATERAL OBLÍCUAS
NO SE OBSERVAN ALTERACIONES CUTÁNEAS NI DEL PEZÓN.
LAS MAMAS SE PRESENTAN HETEROGÉNEAMENTE DENSAS QUE PODRÍA OCULTAR ALGUNOS NÓDULOS PEQUEÑOS (MAMAS TIPO C).
EN LA UNIÓN DE CUADRANTES INTERNOS, PLANO MEDIO DE LA MAMA IZQUIERDA, SE VISUALIZA UNA IMAGEN NODULAR OVALADA, ISODENSA, CIRCUNSCRITA, DE 8 MM DE DIÁMETRO MAYOR.
NO SE OBSERVAN CALCIFICACIONES SOSPECHOSAS.
SE EVIDENCIAN CALCIFICACIONES PUNTIFORMES AISLADAS EN AMBAS MAMAS.
IMÁGENES NODULARES CON CARACTERES GANGLIONARES EN AMBAS REGIONES PECTOAXILARES.
CONCLUSIÓN:
- MAMAS CON ÁREAS DENSAS.
- IMAGEN NODULAR DE NATURALEZA A DETERMINAR EN LA MAMA IZQUIERDA.
- CALCIFICACIONES CON CARACTERES BENIGNOS EN AMBAS MAMAS.
- BI-RADS 0 (Según la ACR). Requerirá de estudio complementario.
RECOMENDACIONES:
- SE SUGIERE ECOGRAFÍA MAMARIA PARA POSTERIOR RECATEGORIZACIÓN.